EDAD: 40 años
INDICACIÓN: Paciente refiere cirugía de ambas mamas por nódulos
ANTECEDENTES FAMILIARES: Tía(s)
TRATAMIENTO HORMONAL: No
ÚLTIMA MENSTRUACIÓN: este mes
NÚMERO DE HIJOS: 3

MAMOGRAFÍA DIGITALIZADA BILATERAL CRÁNEO-CAUDAL Y MEDIO LATERAL OBLÍCUAS
No se observan alteraciones cutáneas ni del pezón.
Las mamas se presentan heterogéneamente densas que podrían ocultar algunos nódulos pequeños (ACR tipo c).
En el CII, plano medio de la mama izquierda, se visualiza una imagen nodular ovalada, isodensa, circunscrita, de 7 mm de diámetro mayor.
Se visualizan calcificaciones aisladas con caracteres de benignidad en ambas mamas.
Imágenes nodulares con caracteres ganglionares en ambas regiones pectoaxilares.
No se cuenta con estudios previos para informe comparativo.
IMPRESIÓN DIAGNÓSTICA Y VALORACIÓN:
- Mamas con áreas densas.
- Imagen nodular de naturaleza a determinar en la mama izquierda.
- Calcificaciones con caracteres benignos en ambas mamas.
- BI-RADS ® 0 (según la ACR).
RECOMENDACIONES:
- Se sugiere ecografía mamaria para posterior recategorización.